Edad: 56 años
Indicación: Control
Historia familiar: No
Terapia hormonal: No
FUM: hace 13 años
Hijos: 4
MAMOGRAFÍA DIGITALIZADA BILATERAL CRÁNEO-CAUDAL Y MEDIO LATERAL OBLÍCUAS
No se observan alteraciones cutáneas ni del pezón.
Las mamas están compuestas por sectores dispersos de densidad fibroglandular (tipo b).
En la región retroareolar de la mama derecha, impresiona un área de asimetría focal, la cual podría corresponder a una superposición estromal, y no presenta cambios en relación a mamografía anterior.
No se observan calcificaciones sospechosas.
Se visualizan calcificaciones vasculares incipientes y puntiformes aisladas en ambas mamas.
Imágenes nodulares con caracteres ganglionares en ambas regiones pectoaxilares.
CONCLUSIÓN:
- Área de asimetría focal en la mama derecha, sin traducción ecográfica.
- Calcificaciones con caracteres benignos en ambas mamas.
- Bi-rads 2 (según la ACR).
RECOMENDACIONES:
- Se sugiere correlación con ecografía mamaria actualizada y control mamográfico anual.